Edad: 47 años
Motivo del estudio: Mamas con prótesis - Control
Historia familiar: No
Tratamiento hormonal: No
Número de hijos: 2
MAMOGRAFÍA DIGITALIZADA BILATERAL CRÁNEO-CAUDAL Y MEDIO LATERAL OBLÍCUAS Y TÉCNICA DE EKLUND
Mamas con prótesis de ubicación retropectoral.
Las mamas se presentan heterogéneamente densas que podría ocultar algunos nódulos pequeños (ACR tipo c).
Los implantes se presentan íntegros, sin deformaciones ni desplazamientos.
No se observan calcificaciones sospechosas.
Se evidencian calcificaciones puntiformes aisladas en ambas mamas.
Imagen nodular visualizado parcialmente, con carácter ganglionar, en la región pectoaxilar izquierda.
CONCLUSIÓN:
-   Mamas con prótesis.
-   Mamas con áreas densas.
-   Calcificaciones con caracteres benignos en ambas mamas.
-   BI-RADS ® 2 (según la ACR).
RECOMENDACIONES:
- Se sugiere correlación con ecografía mamaria y control mamográfico anual.